Edad: 65 años
Indicación: Primer control mamográfico
Historia familiar: No
Tratamiento hormonal: No
Última menstruación: hace 16 años
Número de hijos: 5

MAMOGRAFÍA DIGITALIZADA BILATERAL CRÁNEO-CAUDAL Y MEDIO LATERAL OBLÍCUAS
NO SE OBSERVAN ALTERACIONES CUTÁNEAS NI DEL PEZÓN.
LAS MAMAS SE PRESENTAN HETEROGÉNEAMENTE DENSAS QUE PODRÍA OCULTAR ALGUNOS NÓDULOS PEQUEÑOS (MAMAS TIPO C).
NO SE OBSERVAN CALCIFICACIONES SOSPECHOSAS.
SE VISUALIZAN CALCIFICACIONES VASCULARES INCIPIENTES Y REDONDEADAS AISLADAS EN AMBAS MAMAS.
LAS REGIONES PECTOAXILARES ABARCADAS SE PRESENTAN LIBRES.
OBS: EN LA INCIDENCIAS DEL LADO IZQUIERDO SE EVIDENCIAN MÚLTIPLES IMÁGENES DENSAS LINEALES Y PUNTIFORMES, QUE CORRESPONDERÍAN A DEFECTOS ARTEFACTUALES.
CONCLUSIÓN:
- MAMAS CON ÁREAS DENSAS.
- CALCIFICACIONES CON CARACTERES BENIGNOS EN AMBAS MAMAS.
- BI-RADS 2 (Según la ACR).
RECOMENDACIONES:
- SE SUGIERE CORRELACIÓN CON ECOGRAFÍA MAMARIA DEBIDO AL PATRÓN MAMOGRÁFICO.